EDAD: 66 años
INDICACIÓN: Control
HISTORIA FAMILIAR: Prima(s)
TERAPIA HORMONAL: No
ÚLTIMA MENSTRUACIÓN: hace 18 años
HIJOS: 3

MAMOGRAFÍA DIGITAL BILATERAL CRÁNEO-CAUDAL Y MEDIO LATERAL OBLÍCUAS
NO SE OBSERVAN ALTERACIONES CUTÁNEAS NI DEL MAMELÓN.
LAS MAMAS SE PRESENTAN HETEROGÉNEAMENTE DENSAS QUE PODRÍAN OCULTAR ALGUNOS NÓDULOS PEQUEÑOS, OBSERVÁNDOSE MAYOR CONFLUENCIA ESTROMAL EN AMBAS REGIONES RETROAREOLARES (MAMAS TIPO C).
SE VISUALIZAN CALCIFICACIONES LINEALES GRUESAS EN AMBAS MAMAS, MÁS NUMEROSAS DEL LADO DERECHO, CON CARACTERES DE CALCIFICACIONES DUCTALES. TAMBIÉN SE EVIDENCIAN CALCIFICACIONES REDONDEADAS AISLADAS EN AMBAS MAMAS.
IMÁGENES NODULARES CON CARACTERES GANGLIONARES EN AMBAS REGIONES PECTOAXILARES.
SIN CAMBIOS SIGNIFICATIVOS CON RESPECTO A MAMOGRAFÍA ANTERIOR REALIZADA EN FECHA 26-04-17 EN ESTE MISMO SERVICIO.
CONCLUSIÓN:
- MAMAS CON ÁREAS DENSAS.
- CALCIFICACIONES CON CARACTERES BENIGNOS EN AMBAS MAMAS.
- BI-RADS 2 (Según la ACR).
RECOMENDACIONES:
- SE SUGIERE CORRELACIÓN CON ECOGRAFÍA MAMARIA DEBIDO AL PATRÓN MAMOGRÁFICO.